EDAD: 56 años
MOTIVO: Control
ANTECEDENTES FAMILIARES: No
TRATAMIENTO HORMONAL: Si
FUM: hace 11 años
HIJOS: 0

MAMOGRAFÍA DIGITALIZADA BILATERAL CRÁNEO-CAUDAL Y MEDIO LATERAL OBLÍCUAS
No se observan alteraciones cutáneas ni del pezón.
Las mamas están compuestas por sectores dispersos de densidad fibroglandular (ACR tipo b).
Se evidencian calcificaciones puntiformes aisladas en ambas mamas y una redondeada en la mama derecha.
No se visualizan calcificaciones sospechosas de malignidad.
Las regiones pectoaxilares abarcadas se presentan libres.
No se cuenta con estudios previos para informe comparativo.
IMPRESIÓN DIAGNÓSTICA Y VALORACIÓN:
- Calcificaciones con caracteres benignos en ambas mamas.
- BI-RADS ® 2 (según la ACR).
RECOMENDACIONES:
- Se sugiere correlación con ecografía mamaria y control mamográfico anual.